Edad: 52 años
Motivo del estudio: Cx de nódulo en mama derecha
Historia familiar: No
Terapia hormonal: No
FUM: hace 6 años
Hijos: 2
MAMOGRAFÍA DIGITAL BILATERAL CRÁNEO-CAUDAL Y MEDIO LATERAL OBLÍCUAS
LAS MAMAS ESTÁN COMPUESTAS POR SECTORES DISPERSOS DE DENSIDAD FIBROGLANDULAR (MAMAS TIPO B).
EN LA UNIÓN DE CUADRANTES DE LA MAMA DERECHA, SE VISUALIZA RETRACCIÓN CUTÁNEA CON LIGERA DISTORSIÓN DE LA ARQUITECTURA PARENQUIMATOSA A ESE NIVEL, A CORRELACIONAR CON ANTECEDENTE QUIRÚRGICO DE LA PACIENTE.
NO SE OBSERVAN CALCIFICACIONES SOSPECHOSAS.
SE EVIDENCIAN CALCIFICACIONES VASCULARES INCIPIENTES Y PUNTIFORMES AISLADAS EN AMBAS MAMAS.
IMÁGENES NODULARES CON CARACTERES GANGLIONARES EN AMBAS REGIONES PECTOAXILARES.
CONCLUSIÓN:
- ÁREA DE DISTORSIÓN PARENQUIMATOSA EN MAMA DERECHA, EN PROBABLE RELACIÓN A CIRUGÍA ANTERIOR.
- CALCIFICACIONES CON CARACTERES BENIGNOS EN AMBAS MAMAS.
- BI-RADS 2 (Según la ACR).
RECOMENDACIONES:
- SE SUGIERE CONTROLES HABITUALES.